Edad: 65 años
Motivo del estudio: Primer control mamográfico
Historia familiar: No
Terapia hormonal: T4
FUM: hace 18 años
Hijos: 4
MAMOGRAFÍA DIGITAL BILATERAL CRÁNEO-CAUDAL Y MEDIO LATERAL OBLÍCUAS
NO SE OBSERVAN ALTERACIONES CUTÁNEAS NI DEL MAMELÓN.
LAS MAMAS ESTÁN COMPUESTAS POR TEJIDO ADIPOSO CASI EN SU TOTALIDAD (MAMAS TIPO A).
NO SE OBSERVAN CALCIFICACIONES SOSPECHOSAS.
SE EVIDENCIAN CALCIFICACIONES PUNTIFORMES AISLADAS EN AMBAS MAMAS.
IMÁGENES NODULARES CON CARACTERES GANGLIONARES EN LA REGIÓN PECTOAXILAR IZQUIERDA.
CONCLUSIÓN:
- CALCIFICACIONES CON CARACTERES BENIGNOS EN AMBAS MAMAS.
- BI-RADS 2 (Según la ACR).
RECOMENDACIONES:
- SE SUGIERE CONTROL ANUAL.